Edad: 49 años
Motivo del estudio: Implante mamario bilateral
Historia familiar: No
Terapia hormonal: No
FUM: hace 2 meses
Hijos: 1
MAMOGRAFÍA DIGITAL BILATERAL CRÁNEO-CAUDAL Y MEDIO LATERAL OBLÍCUAS
Mamas con prótesis de ubicación retropectoral.
Las mamas son muy densas, lo que disminuye la sensibilidad mamográfica (tipo d).
Los implantes se presentan íntegros, sin deformaciones ni desplazamientos.
No se evidencian calcificaciones sospechosas.
Se visualizan calcificaciones puntiformes aisladas en ambas mamas.
Imagen nodular con carácter ganglionar en la región pectoaxilar izquierda.
CONCLUSIÓN:
-   MAMAS CON PROTESIS.
-   MAMAS DENSAS.
-   CALCIFICACIONES CON CARACTERES BENIGNOS EN AMBAS MAMAS.
-  BI-RADS 2 (Según la ACR).
RECOMENDACIONES:
- SE SUGIERE CORRELACIÓN CON ECOGRAFÍA MAMARIA DEBIDO AL PATRÓN MAMOGRÁFICO Y CONTROL ANUAL.